Edad: 70 años
Motivo: Primer control mamográfico
Antecedentes familiares: No
Terapia hormonal: No
Última menstruación: hace 15 años
Número de hijos: 6

MAMOGRAFÍA DIGITAL BILATERAL CRÁNEO-CAUDAL Y MEDIO LATERAL OBLÍCUAS
NO SE OBSERVAN ALTERACIONES CUTÁNEAS NI DEL MAMELÓN.
LAS MAMAS ESTÁN COMPUESTAS POR TEJIDO ADIPOSO CASI EN SU TOTALIDAD (MAMAS TIPO A).
EN LA UNIÓN DE CUADRANTES INTERNOS, PLANO POSTERIOR DE LA MAMA DERECHA, SE VISUALIZA UN ÁREA DE ASIMETRÍA FOCAL, LA CUAL REQUERIRÁ DE EVALUACIÓN COMPLEMENTARIA.
NO SE OBSERVAN CALCIFICACIONES SOSPECHOSAS.
SE EVIDENCIAN CALCIFICACIONES VASCULARES INCIPIENTES Y PUNTIFORMES AISLADAS EN AMBAS MAMAS.
IMÁGENES NODULARES CON CARACTERES GANGLIONARES EN AMBAS REGIONES PECTOAXILARES.
CONCLUSIÓN:
- ÁREA DE ASIMETRÍA FOCAL EN MAMA DERECHA.
- CALCIFICACIONES CON CARACTERES BENIGNOS EN AMBAS MAMAS.
- BI-RADS 0 (Según la ACR). Requerirá de estudio complementario.
RECOMENDACIONES:
- SE SUGIERE ECOGRAFÍA MAMARIA PARA POSTERIOR RECATEGORIZACIÓN.